Edad: 50 años
Motivo: Control
Antecedentes familiares: Madre
Tratamiento hormonal: No
Última menstruación: hace 2 años
Hijos: 3
MAMOGRAFÍA DIGITALIZADA BILATERAL CRÁNEO-CAUDAL Y MEDIO LATERAL OBLÍCUAS
No se observan alteraciones cutáneas ni del pezón.
Las mamas están compuestas por tejido adiposo casi en su totalidad (ACR tipo a).
No se logra apreciar nódulos, asimetrías ni áreas de distorsión parenquimatosa.
No se visualizan calcificaciones sospechosas de malignidad.
Se evidencia una calcificación redondeada aislada en la mama izquierda.
Imágenes nodulares con caracteres ganglionares en ambas regiones pectoaxilares.
No se cuenta con estudios previos para informe comparativo.
CONCLUSIÓN:
- Calcificación con carácter benigno en la mama izquierda.
- BI-RADS ® 2 (según la ACR).
RECOMENDACIONES:
- Se sugiere control mamográfico anual.